Edad: 73 años
Motivo del estudio: Control
Antecedentes familiares: No
Terapia hormonal: No
Última menstruación: hace 31 años
Número de hijos: 4
MAMOGRAFÍA DIGITAL BILATERAL CRÁNEO-CAUDAL Y MEDIO LATERAL OBLÍCUAS
NO SE OBSERVAN ALTERACIONES CUTÁNEAS.
LAS MAMAS ESTÁN COMPUESTAS POR TEJIDO ADIPOSO CASI EN SU TOTALIDAD (MAMAS TIPO A).
EN LA UNIÓN DE CUADRANTES EXTERNOS, PLANO MEDIO DE LA MAMA DERECHA, SE VISUALIZA UNA PEQUEÑA IMAGEN NODULAR OVALADA, ISODENSA, CIRCUNSCRITA, DE 5 MM DE DIÁMETRO, CON UNA CALCIFICACIÓN ASOCIADA, COMPATIBLE CON FIBROADENOMA INVOLUTIVO.
NO SE OBSERVAN CALCIFICACIONES SOSPECHOSAS.
SE EVIDENCIAN CALCIFICACIONES VASCULARES INCIPIENTES Y REDONDEADAS AISLADAS EN AMBAS MAMAS.
IMÁGENES NODULARES CON CARACTERES GANGLIONARES EN LA REGIÓN PECTOAXILAR IZQUIERDA.
CONCLUSIÓN:
- IMAGEN COMPATIBLE CON PEQUEÑO FIBROADENOMA INVOLUTIVO CALCIFICACO EN MAMA DERECHA.
-  CALCIFICACIONES CON CARACTERES BENIGNOS EN AMBAS MAMAS.
- BI-RADS 2 (Según la ACR).
RECOMENDACIONES:
- SE SUGIERE CONTROL MAMOGRÁFICO ANUAL.